Edad: 41 años
Indicación: Control
Antecedentes familiares: No
Tratamiento hormonal: No
Última menstruación: este mes
Hijos: 2
MAMOGRAFÍA DIGITALIZADA BILATERAL CRÁNEO-CAUDAL Y MEDIO LATERAL OBLÍCUAS
No se observan alteraciones cutáneas ni del pezón.
Las mamas son muy densas, lo que disminuye la sensibilidad mamográfica (tipo d).
En ambas mamas impresionan varias opacidades nodulares ovaladas, isodensas y de márgenes oscurecidos, que miden entre 5 y 10 mm de diámetro mayor.
No se observan calcificaciones sospechosas.
Las regiones pectoaxilares abarcadas se presentan libres.
CONCLUSIÓN:
- Mamas densas.
- Opacidades nodulares de naturaleza a determinar en ambas mamas.
- Bi-rads 0 (según la ACR). Requerirá de estudio complementario.
RECOMENDACIONES:
- Se sugiere ecografía mamaria para posterior recategorización.